Edad: 35 años
Indicación: Control
Antecedentes familiares: Abuela(s)
Tratamiento hormonal: No
Hijos: 1
MAMOGRAFÍA DIGITALIZADA BILATERAL CRÁNEO-CAUDAL Y MEDIO LATERAL OBLÍCUAS
No se observan alteraciones cutáneas ni del pezón.
Las mamas se presentan heterogéneamente densas que podría ocultar algunos nódulos pequeños (ACR tipo c).
Se evidencian calcificaciones cutáneas aisladas en mama izquierda.
No se visualizan calcificaciones sospechosas de malignidad.
Imágenes nodulares con caracteres ganglionares en ambas regiones pectoaxilares.
No se cuenta con mamografía anterior para informe comparativo.
CONCLUSIÓN Y VALORACIÓN:
- Mamas con áreas densas.
- Calcificaciones con caracteres benignos en mama izquierda.
Ecografía mamaria realizada en la fecha de hoy informa formaciones quísticas en mama derecha.
- En confrontación mamográfica y ecográfica, corresponde a BI-RADS ® 2 (según la ACR).
RECOMENDACIONES:
- Se sugiere controles según criterio del médico tratante.